EDAD: 64 años
MOTIVO: Control
HISTORIA FAMILIAR: No
TERAPIA HORMONAL: T4
FUM: hace 19 años
NÚMERO DE HIJOS: 1

MAMOGRAFÍA DIGITAL BILATERAL CRÁNEO-CAUDAL Y MEDIO LATERAL OBLÍCUAS
NO SE OBSERVAN ALTERACIONES CUTÁNEAS NI DEL MAMELÓN.
LAS MAMAS SE PRESENTAN HETEROGÉNEAMENTE DENSAS QUE PODRÍAN OCULTAR ALGUNOS NÓDULOS PEQUEÑOS (MAMAS TIPO C).
EN EL CSE, PLANO MEDIO DE LA MAMA IZQUIERDA, SE VISUALIZA UNA PEQUEÑA IMAGEN NODULAR OVALADA, ISODENSA Y DE MÁRGENES OSCURECIDOS, DE 5 MM DE DIÁMETRO MAYOR, ASOCIADA A CALCIFICACIONES DE ASPECTO BENIGNO.
SE OBSERVAN CALCIFICACIONES PUNTIFORMES AISLADAS EN AMBAS MAMAS.
IMÁGENES NODULARES CON CARACTERES GANGLIONARES EN AMBAS REGIONES PECTOAXILARES.
CONCLUSIÓN:
- MAMAS CON ÁREAS DENSAS.
- IMAGEN NODULAR CON CARÁCTER DE FIBROADENOMA INVOLUTIVO CALCIFICADO EN MAMA IZQUIERDA.
- CALCIFICACIONES CON CARACTERES BENIGNOS EN AMBAS MAMAS.
- BI-RADS 2 (Según la ACR).
RECOMENDACIONES:
- SE SUGIERE CORRELACIÓN CON ECOGRAFÍA MAMARIA DEBIDO AL PATRÓN MAMOGRÁFICO.